Edad: 51 años
Motivo del estudio: Mamas con prótesis - Control
Historia familiar: No
Terapia hormonal: ACI
Última menstruación: el mes pasado
Número de hijos: 3

MAMOGRAFÍA DIGITALIZADA BILATERAL CRÁNEO-CAUDAL Y MEDIO LATERAL OBLÍCUAS
MAMAS DE UBICACIÓN RETROGLANDULAR.
LAS MAMAS ESTÁN COMPUESTAS POR SECTORES DISPERSOS DE DENSIDAD FIBROGLANDULAR (MAMAS TIPO C).
EN LA MAMA IZQUIERDA SE VISUALIZAN ALGUNAS IMÁGENES NODULARES DE CONTENIDO GRASO, QUE MIDEN HASTA 9 MM DE DIÁMETRO MAYOR, CON CARACTERES DE QUISTES OLEOSOS.
LOS IMPLANTES SE PRESENTAN ÍNTEGROS, SIN DEFORMACIONES NI DESPLAZAMIENTOS.
NO SE OBSERVAN CALCIFICACIONES SOSPECHOSAS.
SE EVIDENCIAN CALCIFICACIONES REDONDEADAS AISLADAS EN AMBAS MAMAS.
IMÁGENES NODULARES CON CARACTERES GANGLIONARES EN AMBAS REGIONES PECTOAXILARES.
CONCLUSIÓN:
- BI-RADS 2 (Según la ACR).
RECOMENDACIONES:
- SE SUGIERE CORRELACIÓN CON ECOGRAFÍA MAMARIA Y CONTROLES SEGÚN CRITERIO DEL MÉIDCO TRATANTE.